Edad: 59 años
Motivo del estudio: Control
Antecedentes familiares: No
Terapia hormonal: No
FUM: hace 7 años
Número de hijos: 2

MAMOGRAFÍA DIGITAL BILATERAL CRÁNEO-CAUDAL Y MEDIO LATERAL OBLÍCUAS
NO SE OBSERVAN ALTERACIONES CUTÁNEAS NI DEL MAMELÓN.-
LAS MAMAS SE PRESENTAN HETEROGÉNEAMENTE DENSAS QUE PODRÍAN OCULTAR ALGUNOS NÓDULOS PEQUEÑOS (MAMAS TIPO C).-
EN EL CSE, PLANO MEDIO DE LA MAMA DERECHA, SE VISUALIZA UNA IMAGEN NODULAR OVALADA, ISODENSA, CIRCUNSCRITA, DE 9 MM DE DIÁMETRO MAYOR, LA CUAL REQUERIRÁ DE EVALUACIÓN ECOGRÁFICA COMPLEMENTARIA.-
NO SE OBSERVAN  CALCIFICACIONES SOSPECHOSAS.-
SE EVIDENCIAN CALCIFICACIONES VASCULARES, ANULARES Y PUNTIFORMES AISLADAS EN AMBAS MAMAS.-
IMÁGENES NODULARES CON CARACTERES GANGLIONARES EN AMBAS REGIONES PECTOAXILARES.-
CONCLUSIÓN:
- MAMAS CON ÁREAS DENSAS.-
- IMAGEN NODULAR DE NATURALEZA A DETERMINAR EN MAMA DERECHA.-
- CALCIFICACIONES CON CARACTERES BENIGNOS EN AMBAS MAMAS.-
- BI-RADS 0 (Según la ACR).-
RECOMENDACIONES:
- SE SUGIERE ECOGRAFÍA MAMARIA PARA POSTERIOR RECATEGORIZACIÓN.-